EDAD: 67 años
MOTIVO: Biopsia de mama derecha por microcalcificaciones
HISTORIA FAMILIAR: No
TERAPIA HORMONAL: No
FUM: hace 20 años
NÚMERO DE HIJOS: 2
MAMOGRAFÍA DIGITALIZADA BILATERAL CRÁNEO-CAUDAL Y MEDIO LATERAL OBLÍCUAS
Las mamas están compuestas por sectores dispersos de densidad fibroglandular (ACR tipo b).
Se observa retracción cutánea periareolar derecha, con ligera distorsión de la arquitectura parenquimatosa retroareolar, a correlacionar con antecedente quirúrgico.
En la región retroareolar de la mama derecha, impresiona una imagen nodular ovalada, de contenido adiposo, circunscrita, de 8 mm de diámetro mayor, con caracteres de quiste oleoso.
No se visualizan calcificaciones sospechosas.
Se evidencian calcificaciones vasculares en mama izquierda y calcificaciones redondeadas aisladas en ambas mamas.
Las regiones pectoaxilares abarcadas se presentan libres.
Sin cambios significativos con respecto a mamografía anterior.
CONCLUSIÓN:
- Distorsión parenquimatosa retroareolar derecha, en relación a cambios posquirúrgicos.
- Calcificaciones con caracteres de benignidad en ambas mamas.
- Imagen nodular en mama derecha, la cual, según ecografía mamaria previa, podría corresponder a necrosis grasa, además de evidenciarse formaciones quísticas simples en la mama izquierda. BI-RADS ® 2 (según la ACR).
RECOMENDACIONES:
- Se sugiere control anual.